Edad: 73 años
Motivo del estudio: Control
Antecedentes familiares: No
Tratamiento hormonal: No
FUM: hace 25 años
Hijos: 2

MAMOGRAFÍA DIGITALIZADA BILATERAL CRÁNEO-CAUDAL Y MEDIO LATERAL OBLÍCUAS
No se observan alteraciones cutáneas ni del pezón.
Las mamas se presentan heterogéneamente densas que podría ocultar algunos nódulos pequeños (mamas tipo c).
En ambas mamas se visualizan algunas opacidades nodulares ovaladas, isodensas y de márgenes oscurecidos, que miden entre 3 y 6 mm de diámetro mayor, una de ellas, ubicada en el CSI, plano medio de la mama izquierda, con calcificaciones groseras asociadas, compatible con fibroadenoma involutivo calcificado.
No se observan calcificaciones sospechosas.
Se evidencian calcificaciones vasculares incipientes y puntiformes aisladas en ambas mamas y una calcificación anular en la mama derecha.
Imagen nodular visualizado parcialmente, con carácter ganglionar, en la región pectoaxilar izquierda.
CONCLUSIÓN:
- Mamas con áreas densas.
- Opacidades nodulares de naturaleza a determinar en ambas mamas.
- Calcificaciones con caracteres benignos en ambas mamas.
- Bi-rads 0 (según la ACR). Requerirá de estudio complementario.
RECOMENDACIONES:
- Se sugiere ecografía mamaria para posterior recategorización.